Edad: 43 años
Motivo del estudio: Control
Historia familiar: No
Tratamiento hormonal: No
Última menstruación: este mes
Hijos: 2

MAMOGRAFÍA DIGITALIZADA BILATERAL CRÁNEO-CAUDAL Y MEDIO LATERAL OBLÍCUAS
No se observan alteraciones cutáneas ni del pezón.
Las mamas se presentan heterogéneamente densas que podría ocultar algunos nódulos pequeños (ACR tipo c).
En ambas mamas impresionan algunas opacidades nodulares ovalada, isodensas y de márgenes oscurecidos, la de mejor delimitación se ubica en el CSE, plano anterior de la mama derecha, y mide 10 mm de diámetro mayor, no descritas en mamografía anterior.
Se evidencian calcificaciones puntiformes aisladas en ambas mamas.
No se visualizan calcificaciones sospechosas de malignidad.
Imágenes nodulares con caracteres ganglionares en ambas regiones pectoaxilares.
CONCLUSIÓN Y VALORACIÓN:
- Mamas con áreas densas.
- Opacidades nodulares de naturaleza a determinar en ambas mamas.
- Calcificaciones con caracteres benignos en ambas mamas.
- BI-RADS ® 0 (según la ACR). Requerirá de estudio complementario.
RECOMENDACIONES:
- Se sugiere ecografía mamaria para posterior recategorización.